EDAD: 48 años
MOTIVO: Paciente refiere secreción serosa por ambos pezones
ANTECEDENTES FAMILIARES: No
TERAPIA HORMONAL: No
FUM: hace 1 año
NÚMERO DE HIJOS: 1
MAMOGRAFÍA DIGITALIZADA BILATERAL CRÁNEO-CAUDAL Y MEDIO LATERAL OBLÍCUAS
No se observan alteraciones cutáneas ni del pezón.
Las mamas se presentan heterogéneamente densas que podría ocultar algunos nódulos pequeños (ACR tipo c).
En ambas mamas se observan algunas áreas de asimetrías, de aspecto nodular, las cuales requerirán de evaluación complementaria.
Se evidencian calcificaciones anulares y puntiformes aisladas en ambas mamas.
No se visualizan calcificaciones sospechosas de malignidad.
Imágenes nodulares con caracteres ganglionares en la región pectoaxilar izquierda.
No se cuenta con estudios previos para informe comparativo.
IMPRESIÓN DIAGNÓSTICA Y VALORACIÓN:
- Mamas con áreas densas.
- Asimetrías nodulares bilaterales.
- Calcificaciones con caracteres benignos en ambas mamas.
- BI-RADS ® 0 (según la ACR). Requerirá de estudio complementario.
RECOMENDACIONES:
- Se sugiere ecografía mamaria para posterior recategorización.